Edad: 47 años
Indicación: Primer control mamográfico
Antecedentes familiares: No
Tratamiento hormonal: No
Número de hijos: 3
MAMOGRAFÍA DIGITALIZADA BILATERAL CRÁNEO-CAUDAL Y MEDIO LATERAL OBLÍCUAS
No se observan alteraciones cutáneas ni del pezón.
Las mamas están compuestas por tejido adiposo casi en su totalidad (ACR tipo a).
No se logra apreciar nódulos, asimetrías ni áreas de distorsión parenquimatosa.
No se observan calcificaciones sospechosas de malignidad.
Imágenes nodulares visualizados parcialmente, con caracteres ganglionares, en ambas regiones pectoaxilares.
No se cuenta con estudios previos para informe comparativo.
IMPRESIÓN DIAGNÓSTICA Y VALORACIÓN:
- Mamografía dentro de los parámetros normales para la edad de la paciente.
- BI-RADS ® 1 (según la ACR).
RECOMENDACIONES:
- Se sugiere control mamográfico anual.